Edad: 64 años
Indicación: Control
Antecedentes familiares: No
Terapia hormonal: No
Última menstruación: hace 13 años
Hijos: 1

MAMOGRAFÍA DIGITALIZADA BILATERAL CRÁNEO-CAUDAL Y MEDIO LATERAL OBLÍCUAS
NO SE OBSERVAN ALTERACIONES CUTÁNEAS NI DEL PEZÓN.
LAS MAMAS SE PRESENTAN HETEROGÉNEAMENTE DENSAS QUE PODRÍAN OCULTAR ALGUNOS NÓDULOS PEQUEÑOS (MAMAS TIPO C).
EN EL CSE, PLANO MEDIO DE LA MAMA DERECHA, SE VISUALIZA UN ÁREA DE ASIMETRÍA FOCAL, LA CUAL REQUERIRÁ DE EVALUACIÓN COMPLEMENTARIA.
NO SE OBSERVAN CALCIFICACIONES SOSPECHOSAS.
SE EVIDENCIAN CALCIFICACIONES PUNTIFORMES AISLADAS EN AMBAS MAMAS.
IMÁGENES NODULARES CON CARACTERES GANGLIONARES EN AMBAS REGIONES PECTOAXILARES.
CONCLUSIÓN:
- MAMAS CON ÁREAS DENSAS.
- ÁREA DE ASIMETRÍA FOCAL EN MAMA DERECHA.
- CALCIFICACIONES CON CARACTERES BENIGNOS EN AMBAS MAMAS.
- BI-RADS 0 (Según la ACR). Requerirá de estudio complementario.
RECOMENDACIONES:
- SE SUGIERE ECOGRAFÍA MAMARIA PARA POSTERIOR RECATEGORIZACIÓN.